Edad: 43 años
Motivo: Prótesis mamaria
Antecedentes familiares: No
Tratamiento hormonal: No
FUM: hace 2 años
Número de hijos: 2

MAMOGRAFÍA DIGITALIZADA BILATERAL CRÁNEO-CAUDAL, MEDIO LATERAL OBLÍCUA Y TÉCNICA DE EKLUND EN INCIDENCIAS CC
Mamas con prótesis de ubicación retroglandular.
Las mamas se presentan heterogéneamente densas, que podría ocultar algunos nódulos pequeños (mamas tipo c).
Los implantes se presentan íntegros, sin deformaciones ni desplazamientos.
No se observan calcificaciones sospechosas.
Se visualiza calcificaciones puntiformes aisladas en ambas mamas.
Imagen nodular con carácter ganglionar, en la región pectoaxilar izquierda.
CONCLUSIÓN:
-   MAMAS CON PROTESIS.
-   MAMAS CON ÁREAS DENSAS.
-   CALCIFICACIONES CON CARACTERES BENIGNOS EN AMBAS MAMAS.
-  BI-RADS 2 (Según la ACR).
RECOMENDACIONES:
- SUEGERIMOS CORRELACIÓN CON ECOGRAFÍA MAMARIA.